EDAD: 60 años
MOTIVO: Control
ANTECEDENTES FAMILIARES: Madre
TRATAMIENTO HORMONAL: No
ÚLTIMA MENSTRUACIÓN: hace 15 años
NÚMERO DE HIJOS: 3
MAMOGRAFÍA DIGITAL BILATERAL CRÁNEO-CAUDAL Y MEDIO LATERAL OBLÍCUAS
NO SE OBSERVAN ALTERACIONES CUTÁNEAS NI DEL MAMELÓN.
LAS MAMAS ESTÁN COMPUESTAS POR SECTORES DISPERSOS DE DENSIDAD FIBROGLANDULAR (MAMAS TIPO B).
EN AMBAS MAMAS IMPRESIONAN ALGUNAS OPACIDADES NODULARES OVALADAS, ISODENSAS Y DE MÁRGENES OCURECIDOS, QUE MIDEN ENTRE 3 Y 6 MM DE DIÁMETRO MAYOR.
NO SE OBSERVAN CALCIFICACIONES SOSPECHOSAS.
IMÁGENES NODULARES CON CARACTERES GANGLIONARES EN AMBAS REGIONES PECTOAXILARES.
CONCLUSIÓN:
- OPACIDADES NODULARES DE NATURALEZA A DETERMINAR EN AMBAS MAMAS.
- BI-RADS 0 (Según la ACR). Requerirá de estudio complementario.
RECOMENDACIONES:
- SE SUGIERE ECOGRAFÍA MAMARIA PARA POSTERIOR RECATEGORIZACIÓN.